Edad: 61 años
Motivo: Control
Historia familiar: No
Tratamiento hormonal: No
FUM: hace 10 años
Hijos: 3
MAMOGRAFÍA DIGITALIZADA BILATERAL CRÁNEO-CAUDAL Y MEDIO LATERAL OBLÍCUAS
No se observan alteraciones cutáneas ni del pezón.
Las mamas están compuestas por tejido adiposo casi en su totalidad (ACR tipo a).
No se visualizan calcificaciones sospechosas de malignidad.
Se evidencian calcificaciones puntiformes aisladas en ambas mamas y una calcificación redondeada en la mama izquierda.
Imagen nodular con carácter ganglionar, en la región pectoaxilar izquierda.
No se cuenta con estudios previos para informe comparativo.
CONCLUSIÓN:
- Calcificaciones con caracteres benignos en ambas mamas.
- BI-RADS ® 2 (según la ACR).
RECOMENDACIONES:
- Se sugiere control mamográfico anual.